Edad: 65 años
Motivo del estudio: Primer control mamográfico
Historia familiar: No
Terapia hormonal: No
FUM: hace 25 años
Número de hijos: 6
MAMOGRAFÍA DIGITALIZADA BILATERAL CRÁNEO-CAUDAL Y MEDIO LATERAL OBLÍCUAS
NO SE OBSERVAN ALTERACIONES CUTÁNEAS NI DEL PEZÓN.
LAS MAMAS ESTÁN COMPUESTAS POR TEJIDO ADIPOSO CASI EN SU TOTALIDAD (MAMAS TIPO A).
EN EL PLANO MEDIO DE LA MAMA DERECHA, SE VISUALIZAN DOS IMÁGENES NODULARES OVALADAS, ISODENSAS, CIRCUNSCRITAS, UNA EN EL CSE, DE 6 MM Y LA OTRA EN LA UNIÓN DE CUADRANTES SUPERIORES, DE 4 MM DE DIÁMETRO MAYOR, CON CARACTERES DE GANGLIOS LINFÁTICOS INTRAMAMARIOS.
NO SE OBSERVAN CALCIFICACIONES SOSPECHOSAS.
SE EVIDENCIAN CALCIFICACIONES VASCULARES INCIPIENTES Y REDONDEADAS AISLADAS EN AMBAS MAMAS.
LAS REGIONES PECTOAXILARES ABARCADAS SE PRESENTAN LIBRES.
CONCLUSIÓN:
- IMÁGENES NODULARES CON CARACTERES DE GLI EN LA MAMA DERECHA.
- CALCIFICACIONES CON CARACTERES BENIGNOS EN AMBAS MAMAS.
- BI-RADS 2 (Según la ACR).
RECOMENDACIONES:
- SE SUGIERE CONTROL MAMOGRÁFICO ANUAL.